EDAD: 59 años
MOTIVO: Control
ANTECEDENTES FAMILIARES: No
TERAPIA HORMONAL: No
ÚLTIMA MENSTRUACIÓN: hace 11 años
NÚMERO DE HIJOS: 1
MAMOGRAFÍA DIGITALIZADA BILATERAL CRÁNEO-CAUDAL Y MEDIO LATERAL OBLÍCUAS
No se observan alteraciones cutáneas ni del pezón.
Las mamas están compuestas por tejido adiposo casi en su totalidad (tipo a).
No se observan calcificaciones sospechosas.
Se evidencian calcificaciones vasculares incipientes y calcificaciones puntiformes aisladas en ambas mamas.
Las regiones pectoaxilares abarcadas se presentan libres.
Sin cambios significativos con respecto a mamografía anterior.
CONCLUSIÓN:
- Calcificaciones con caracteres benignos en ambas mamas.
- Bi-rads 2 (según la ACR).
RECOMENDACIONES:
- Se sugiere control mamográfico anual.